EDAD: 53 años
MOTIVO DEL ESTUDIO: Cirugía de ambas mamas por nódulos - Control
HISTORIA FAMILIAR: No
TERAPIA HORMONAL: No
ÚLTIMA MENSTRUACIÓN: hace 1 año
HIJOS: 0

MAMOGRAFÍA DIGITAL BILATERAL CRÁNEO-CAUDAL Y MEDIO LATERAL OBLÍCUAS
LAS MAMAS SE PRESENTAN HETEROGÉNEAMENTE DENSAS, LO QUE PODRÍA OCULTAR ALGUNOS NÓDULOS PEQUEÑOS (MAMAS TIPO C).
NO SE OBSERVAN CALCIFICACIONES SOSPECHOSAS.
SE VISUALIZAN CALCIFICACIONES PUNTIFORMES AISLADAS EN AMBAS MAMAS Y UNA ANULAR EN LA MAMA IZQUIERDA.
LAS REGIONES PECTOAXILARES ABARCADAS SE PRESENTAN LIBRES.
SIN CAMBIOS SIGNIFICATIVOS CON RESPECTO A MAMOGRAFÍAS ANTERIORES REALIZADAS EN EL 2018, 2019 Y 2020 EN ESTE MISMO SERVICIO.
CONCLUSIÓN:
- MAMAS CON ÁREAS DENSAS.
- CALCIFICACIONES CON CARACTERES BENIGNOS EN AMBAS MAMAS.
- BI-RADS 2 (Según la ACR).
RECOMENDACIONES:
- SE SUGIERE CORRELACIÓN CON ECOGRAFÍA MAMARIA DEBIDO AL PATRÓN MAMOGRÁFICO.